Edad: 50 años
Indicación: Cirugía conservadora de mama izquierda por Cancer hace 3 años
Historia familiar: Hermana(s)
Terapia hormonal: No
FUM: hace 2 años
Hijos: 2
MAMOGRAFÍA DIGITAL BILATERAL CRÁNEO-CAUDAL Y MEDIO LATERAL OBLÍCUAS
LAS MAMAS ESTÁN COMPUESTAS POR SECTORES DISPERSOS DE DENSIDAD FIBROGLANDULAR (MAMAS TIPO B).
EN LA REGIÓN AXILAR Y CSE DE LA MAMA IZQUIERDA, SE VISUALIZA RETRACCIÓN CUTÁNEA CON DISTORSIÓN DE LA ARQUITECTURA PARENQUIMATOSA A NIVEL DE ESTA ULTIMA REGÍON, ASOCIADA A CLIPS QUIRÚRGICOS, A CORRELACIONAR CON ANTECEDENTE QUIRÚRGICO.
NO SE OBSERVAN CALCIFICACIONES SOSPECHOSAS.
SE EVIDENCIAN CALCIFICACIONES PUNTIFORMES AISLADAS EN AMBAS MAMAS.
IMÁGENES NODULARES CON CARACTERS GANGLIONARES EN LA REGIÓN PECTOAXILAR DERECHA. REGIÓN PECTOAXILAR IZQUIERDA CON RETRACCIÓN CUTÁNEA Y SIN IMÁGENES GANGLIONARES.
SIN CAMBIOS SIGNIFICATIVOS CON RESPECTO A MAMOGRAFÍA ANTERIOR REALIZADA EN FECHA 07-05-21 EN ESTE MISMO SERVICIO.
CONCLUSIÓN:
- ÁREA DE DISTORSIÓN PARENQUIMATOSA EN MAMA IZQUIERDA, EN PROBABLE RELACIÓN A CAMBIOS POSQUIRÚRGICOS.
- CALCIFICACIONES CON CARACTERES BENIGNOS EN AMBAS MAMAS.
- BI-RADS 2 (Según la ACR).
RECOMENDACIONES:
- SE SUGIERE CORRELACIÓN CON ECOGRAFÍA MAMARIA Y CONTROL MAMOGRÁFICO ANUAL.